Edad: 46 años
Indicación: Control
Antecedentes familiares: Prima(s)
Tratamiento hormonal: No
FUM: hace más de 1 año
Hijos: 4
MAMOGRAFÍA DIGITAL BILATERAL CRÁNEO-CAUDAL Y MEDIO LATERAL OBLÍCUAS
NO SE OBSERVAN ALTERACIONES CUTÁNEAS NI DEL MAMELÓN.
LAS MAMAS SON MUY DENSAS, LO QUE DISMINUYE LA SENSIBILIDAD MAMOGRÁFICA (TIPO D).
NO SE OBSERVAN CALCIFICACIONES SOSPECHOSAS.
LAS REGIONES PECTOAXILARES ABARCADAS SE PRESENTAN LIBRES.
CONCLUSIÓN:
- MAMAS DENSAS.
- BI-RADS 1 (Según la ACR).
RECOMENDACIONES:
- SE SUGIERE ECOGRAFÍA MAMARIA DEBIDO AL PATRÓN MAMOGRÁFICO.